Edad: 38 años
Indicación: Paciente refiere cirugía de mama izquierda hace 10 años
Antecedentes familiares: No
Tratamiento hormonal: No
Última menstruación: este mes

MAMOGRAFÍA DIGITALIZADA BILATERAL CRÁNEO-CAUDAL Y MEDIO LATERAL OBLÍCUAS
No se observan alteraciones cutáneas ni del pezón.
Las mamas se presentan heterogéneamente densas que podría ocultar algunos nódulos pequeños (mamas tipo c).
No se observan calcificaciones sospechosas.
Imágenes nodulares con caracteres ganglionares en ambas regiones pectoaxilares.
Ecografía mamaria previa informa mamas ecográficamente normales.
CONCLUSIÓN:
- Mamas con áreas densas.
- BI-RADS ® 1 (según la ACR).
RECOMENDACIONES:
- Se sugiere controles según criterio del médico tratante.